Edad: 40 años
Motivo: Control
Antecedentes familiares: No
Terapia hormonal: No
FUM: este mes
Hijos: 1

MAMOGRAFÍA DIGITALIZADA BILATERAL CRÁNEO-CAUDAL Y MEDIO LATERAL OBLÍCUAS
No se observan alteraciones cutáneas ni del pezón.
Las mamas se presentan heterogéneamente densas que podría ocultar algunos nódulos pequeños (ACR tipo c).
En ambas mamas impresionan algunas pequeñas opacidades nodulares ovaladas, isodensas y de márgenes oscurecidos, que miden entre 3 y 5 mm de diámetro mayor, no delimitadas en mamografía anterior.
No se observan calcificaciones sospechosas.
Se visualizan calcificaciones puntiformes aisladas en ambas mamas.
Imágenes nodulares con caracteres ganglionares en ambas regiones pectoaxilares.
CONCLUSIÓN:
- Mamas con áreas densas.
- Opacidades nodulares de naturaleza a determinar en ambas mamas.
- Calcificaciones con caracteres benignos en ambas mamas.
- BI-RADS ® 0 (según la ACR).
RECOMENDACIONES:
- Se sugiere ecografía mamaria para posterior recategorización.